EDAD: 78 años
INDICACIÓN: Mastectomía izquierda por Cancer
HISTORIA FAMILIAR: No
TERAPIA HORMONAL: No
FUM: hace 25 años
NÚMERO DE HIJOS: 5
MAMOGRAFÍA DIGITALIZADA DERECHA CRÁNEO-CAUDAL, MEDIO LATERAL OBLÍCUA Y LATERAL ESTRICTA
No se observan alteraciones cutáneas ni del pezón.
La mama está compuesta por sectores dispersos de densidad fibroglandular (ACR tipo b).
Se evidencian calcificaciones vasculares y una calcificación anular.
No se visualizan calcificaciones sospechosas de malignidad.
Imágenes nodulares con caracteres ganglionares, en la región pectoaxilar.
Sin cambios significativos con respecto a mamografía anterior.
CONCLUSIÓN Y VALORACIÓN:
- Calcificaciones con caracteres benignos.
- BI-RADS ® 2 (según la ACR).
RECOMENDACIONES:
- Se sugiere control mamográfico anual